Edad: 71 años
Motivo: Nódulo palpable en la mama izquierda
Historia familiar: Hija
Tratamiento hormonal: No
Última menstruación: hace 21 años
Número de hijos: 6
MAMOGRAFÍA DIGITALIZADA BILATERAL CRÁNEO-CAUDAL Y MEDIO LATERAL OBLÍCUAS
LAS MAMAS ESTÁN COMPUESTAS POR TEJIDO ADIPOSO CASI EN SU TOTALIDAD (MAMAS TIPO A).
EN EL CSE, PLANOS ANTERIOR Y MEDIO DE LA MAMA IZQUIERDA, SE VISUALIZA UNA IMAGEN NODULAR IRREGULAR, HIPERDENSA Y DE MÁRGENES ESPICULADOS, DE APROXIMADAMENTE 30 MM DE DIÁMETRO, ASOCIADA A RETRACCIÓN CUTÁNEA Y DEL PEZÓN Y A CALCIFICACIONES AGRUPADAS.
SE EVIDENCIAN CALCIFICACIONES VASCULARES INCIPIENTES EN AMBAS MAMAS.
IMÁGENES NODULARES CON CARACTERES GANGLIONARES EN AMBAS REGIONES PECTOAXILARES.
CONCLUSIÓN:
- BI-RADS 6 (Según la ACR).
PACIENTE CONOCIDA PORTADORA DE CARCINOMA INFILTRANTE DE MAMA IZQUIERDA, SEGÚN RESULTADO DE BIOPSIA PRACTICADA EL 19-10-22.